Edad: 58 años
Motivo del estudio: Control
Antecedentes familiares: No
Terapia hormonal: No
FUM: hace 10 años
Hijos: 1

MAMOGRAFÍA DIGITAL BILATERAL CRÁNEO-CAUDAL Y MEDIO LATERAL OBLÍCUAS
NO SE OBSERVAN ALTERACIONES CUTÁNEAS NI DEL MAMELÓN.
LAS MAMAS ESTÁN COMPUESTAS POR TEJIDO ADIPOSO CASI EN SU TOTALIDAD (TIPO A).
NO SE OBSERVAN CALCIFICACIONES SOSPECHOSAS.
SE EVIDENCIAN CALCIFICACIONES VASCULARES INCIPIENTES Y PUNTIFORMES AISLADAS EN AMBAS MAMAS.
IMÁGENES NODULARES CON CARACTERES GANGLIONARES, EN LA REGIÓN PECTOAXILAR DERECHA.
SIN CAMBIOS SIGNIFICATIVOS CON RESPECTO A MAMOGRAFÍA ANTERIOR REALIZADA EN FECHA 03-05-21 EN ESTE MISMO SERVICIO.
CONCLUSIÓN:
- CALCIFICACIONES CON CARACTERES BENIGNOS EN AMBAS MAMAS.
- BI-RADS 2 (Según la ACR).
RECOMENDACIONES:
- SE SUGIERE CONTROL MAMOGRÁFICO ANUAL.